Edad: 48 años
Motivo: Control
Historia familiar: No
Terapia hormonal: No
Última menstruación: el mes pasado
Hijos: 1
MAMOGRAFÍA DIGITAL BILATERAL CRÁNEO-CAUDAL Y MEDIO LATERAL OBLÍCUAS
NO SE OBSERVAN ALTERACIONES CUTÁNEAS NI DEL PEZÓN.
LAS MAMAS SE PRESENTAN HETEROGÉNEAMENTE DENSAS QUE PODRÍAN OCULTAR ALGUNOS NÓDULOS PEQUEÑOS (MAMAS TIPO C).
EN EL CSI, PLANO MEDIO DE LA MAMA IZQUIERDA, SE VISUALIZA UNA CALCIFICACIÓN GROSERA, EN “PALOMITA DE MAIZ”, CON CARACTERES DE FIBROADENOMA INVOLUTIVO CALCIFICADO.
EN AMBAS MAMAS IMPRESIONAN ALGUNAS OPACIDADES NODULARES OVALADAS, ISODENAS Y DE MÁRGENES OSCURECIDOS, QUE MIDEN ENTRE 3 Y 6 MM DE DIÁMETRO MAYOR.
NO SE OBSERVAN CALCIFICACIONES SOSPECHOSAS.
SE EVIDENCIAN CALCIFICACIONES PUNTIFORMES AISLADAS EN AMBAS MAMAS.
LAS REGIONES PECTOAXILARES ABARCADAS SE PRESENTAN LIBRES.
SIN CAMBIOS SIGNIFICATIVOS CON RESPECTO A MAMOGRAFÍAS ANTERIORES REALIZADAS EN EL 2018, 2020 Y 2021 EN ESTE MISMO SERVICIO.
CONCLUSIÓN:
- MAMAS CON ÁREAS DENSAS.
- IMAGEN CON CARÁCTER DE FIBROADENOMA CALCIFICADO EN MAMA IZQUIERDA.
- OPACIDADES NODULARES DE NATURALEZA A DETERMINAR EN AMBAS MAMAS.
- CALCIFICACIONES CON CARACTERES BENIGNOS EN AMBAS MAMAS.
- BI-RADS 0 (Según la ACR). Requerirá de estudio complementario.
RECOMENDACIONES:
- SE SUGIERE ECOGRAFÍA MAMARIA PARA POSTERIOR RECATEGORIZACIÓN.